EDAD: 47 años
MOTIVO: Control
HISTORIA FAMILIAR: No
TERAPIA HORMONAL: No
FUM: hace 3 años
HIJOS: 3

MAMOGRAFÍA DIGITALIZADA BILATERAL CRÁNEO-CAUDAL Y MEDIO LATERAL OBLÍCUAS
No se observan alteraciones cutáneas ni del pezón.
Las mamas están compuestas por tejido adiposo casi en su totalidad (mamas tipo a).
No se observan calcificaciones sospechosas.
Se evidencian calcificaciones redondeadas difusas en ambas mamas.
Imagen nodular visualizado parcialmente, con carácter ganglionar, en la región pectoaxilar derecha.
Sin cambios significativos con respecto a mamografía anterior.
CONCLUSIÓN:
- Calcificaciones con caracteres benignos en ambas mamas.
- Bi-rads 2 (según la ACR).
RECOMENDACIONES:
- Se sugiere control mamográfico anual.